Edad: 67 años
Indicación: Cirugía conservador de mama izquierda por Cancer
Antecedentes familiares: No
Tratamiento hormonal: No
Última menstruación: hace 22 años
Hijos: 3

MAMOGRAFÍA DIGITALIZADA BILATERAL CRÁNEO-CAUDAL Y MEDIO LATERAL OBLÍCUAS
Las mamas están compuestas por sectores dispersos de densidad fibroglandular (ACR tipo b).
En región pectoaxilar y CSE de la mama izquierda, se observa retracción cutánea con distorsión de la arquitectura parenquimatosa, a correlacionar con antecedente quirúrgico.
No se visualizan calcificaciones sospechosas de malignidad.
Se evidencian calcificaciones vasculares incipientes en ambas mamas y una calcificación anular aislada en la mama izquierda.
Imágenes nodulares con caracteres ganglionares en ambas regiones pectoaxilares.
Sin cambios significativos con respecto a mamografía anterior.
CONCLUSIÓN Y VALORACIÓN:
- Área de distorsión parenquimatosa en mama izquierda, en probable relación a cambios posquirúrgicos.
- Calcificaciones con caracteres benignos en ambas mamas.
- BI-RADS ® 2 (según la ACR).
RECOMENDACIONES:
- Se sugiere control anual.